Edad: 49 años
Motivo: Control
Antecedentes familiares: No
Terapia hormonal: No
FUM: el mes pasado
Número de hijos: 2
MAMOGRAFÍA DIGITAL BILATERAL CRÁNEO-CAUDAL Y MEDIO LATERAL OBLÍCUAS
NO SE OBSERVAN ALTERACIONES CUTÁNEAS NI DEL MAMELÓN.
LAS MAMAS ESTÁN COMPUESTAS POR SECTORES DISPERSOS DE DENSIDAD FIBROGLANDULAR (MAMAS TIPO B).
EN AMBAS MAMAS IMPRESIONAN ALGUNAS OPACIDADES NODULARES OVALADAS, ISODENSAS Y DE MÁRGENES OSCURECIDOS, QUE MIDEN ENTRE 3 Y 5 MM DE DIÁMETRO MAYOR.
NO SE OBSERVAN CALCIFICACIONES SOSPECHOSAS.
SE VISUALIZAN CALCIFICACIONES PUNTIFORMES AISLADAS EN AMBAS MAMAS.
IMÁGENES NODULARES CON CARACTERES GANGLIONARES EN LA REGIÓN PECTOAXILAR IZQUIERDA.
CONCLUSIÓN:
- OPACIDADES NODULARES DE NATURALEZA A DETERMINAR EN AMBAS MAMAS.
- CALCIFICACIONES CON CARACTERES BENIGNOS EN AMBAS MAMAS.
- BI-RADS 0 (Según la ACR). Requerirá de estudio complementario.
RECOMENDACIONES:
- SE SUGIERE ECOGRAFÍA MAMARIA PARA POSTERIOR RECATEGORIZACIÓN.